Edad: 43 años
Indicación: Control
Antecedentes familiares: Tía(s)
Terapia hormonal: No
Última menstruación: hace 2 meses
Hijos: 0

MAMOGRAFÍA DIGITALIZADA BILATERAL CRÁNEO-CAUDAL Y MEDIO LATERAL OBLÍCUAS
No se observan alteraciones cutáneas ni del pezón.
Las mamas están compuestas por sectores dispersos de densidad fibroglandular (mamas tipo b).
En el CSE, plano posterior de la mama izquierda, se visualiza una pequeña imagen nodular ovalada, isodensa, circunscrita, de 4 mm de diámetro mayor, con caracteres de ganglio linfático intramamario.
No se observan calcificaciones sospechosas.
Las regiones pectoaxilares fueron escasamente abarcadas.
Sin cambios significativos con respecto a mamografías anteriores.
Observación: En ambas mamas se visualizan algunas imágenes densas redondeadas, las cuales corresponderían a defectos artefactuales.
CONCLUSIÓN:
- Imagen nodular con carácter de GLI en la mama izquierda.
- Bi-rads 2 (según la ACR).
RECOMENDACIONES:
- Se sugiere control anual.